Edad: 38 años
Motivo del estudio: Mama con prótesis - Control
Antecedentes familiares: Tía(s)
Terapia hormonal: ACO
Última menstruación: este mes
Hijos: 2
MAMOGRAFÍA DIGITAL BILATERAL CRÁNEO-CAUDAL Y MEDIO LATERAL OBLÍCUAS
MAMAS CON PRÓTESIS DE UBICACIÓN RETROPECTORAL.
LAS MAMAS SE PRESENTAN HETEROGÉNEAMENTE DENSAS QUE PODRÍA OCULTAR ALGUNOS NÓDULOS PEQUEÑOS, OBSERVÁNDOSE MAYOR CONFLUENCIA ESTROMAL EN AMBAS REGIONES RETROAREOLARES (MAMAS TIPO C).
EN LA MAMA IZQUIERDA, IMPRESIONAN ALGUNAS OPACIDADES NODULARES OVALADAS, ISODENSAS Y DE MÁRGENES OSCURECIDOS, QUE MIDEN ENTRE 3 Y 5 MM DE DIÁMETRO MAYOR.
EL IMPLANTE DERECHO IMPRESIONA ÍNTEGRO, SIN DEFORMACIÓN NI DESPLAZAMIENTO. EN LA MAMA IZQUIERDA, SE VISUALIZA UNA ALTERACIÓN DEL CONTORNO DE LA PRÓTESIS EN EL CSE, SUGERENTE DE ESTUDIO COMPLEMENTARIO.
NO SE OBSERVAN CALCIFICACIONES SOSPECHOSAS.
SE EVIDENCIAN CALCIFICACIONES PUNTIFORMES AISLADAS EN AMBAS MAMAS.
IMÁGENES NODULARES CON CARACTERES GANGLIONARES EN AMBAS REGIONES PECTOAXILARES.
CONCLUSIÓN:
- IMAGEN SUGERENTE EN PRIMERA INSTANCIA DE CONTRACTURA PROTÉSICA Y EN SEGUNDA INSTANCIA DE ROTURA INTRACAPSULAR DE LA PRÓTESIS IZQUIERDA.
- BI-RADS 0 (Según la ACR).
RECOMENDACIONES:
- SE SUGIERE CORRELACIÓN CON ECOGRAFÍA MAMARIA Y/O RM PARA POSTERIOR RECATEGORIZACIÓN.